Edad: 46 años
Motivo del estudio: Primer control mamográfico
Historia familiar: No
Terapia hormonal: No
Última menstruación: este mes
Hijos: 1
MAMOGRAFÍA DIGITALIZADA BILATERAL CRÁNEO-CAUDAL Y MEDIO LATERAL OBLÍCUAS
No se observan alteraciones cutáneas ni del pezón.
Las mamas se presentan heterogéneamente densas que podrían ocultar algunos nódulos pequeños (ACR tipo c).
No se visualizan calcificaciones sospechosas de malignidad.
Las regiones pectoaxilares abarcadas se presentan libres.
No se cuenta con estudios anteriores para informe comparativo.
CONCLUSIÓN Y VALORACIÓN:
- Mamas con áreas densas.
- BI-RADS ® 1 (según la ACR).
RECOMENDACIONES:
- Se sugiere correlación con ecografía mamaria debido al patrón mamográfico.